Edad: 53 años
Motivo del estudio: Control
Historia familiar: No
Terapia hormonal: No
FUM: hace 8 años
Hijos: 8

MAMOGRAFÍA DIGITAL BILATERAL CRÁNEO-CAUDAL Y MEDIO LATERAL OBLÍCUAS
NO SE OBSERVAN ALTERACIONES CUTÁNEAS NI DEL MAMELÓN.
LAS MAMAS ESTÁN COMPUESTAS POR SECTORES DISPERSOS DE DENSIDAD FIBROGLANDULAR (MAMAS TIPO B).
EN EL CSE, PLANO POSTERIOR DE LA MAMA DERECHA, SE VISUALIZA UNA IMAGEN NODULAR REDONDEADA, ISODENSA, CIRCUNSCRITA, DE 5 MM DE DIÁMETRO. AL MENOS OTRAS DOS IMÁGENES NODULARES DE SIMILARES CARACTERÍSTICAS, PERO DE MENOR TAMAÑO, SE OBSERVAN EN EL CSE, PLANO POSTERIOR DE LA MAMA IZQUIERDA, MIENDO 3 MM DE DIÁMETRO CADA UNA, TODAS CON CARACTERES DE GANGLIOS LINFÁTICOS INTRAMAMARIOS.
NO SE OBSERVAN CALCIFICACIONES SOSPECHOSAS.
SE EVIDENCIAN CALCIFICACIONES VASCULARES EN AMBAS MAMAS.
IMÁGENES NODULARES CON CARACTERES GANGLIONARES EN AMBAS REGIONES PECTOAXILARES.
CONCLUSIÓN:
- IMÁGENES NODULARES CON CARACTERES DE GLI EN AMBAS MAMAS.
- CALCIFICACIONES CON CARACTERES BENIGNOS EN AMBAS MAMAS.
- BI-RADS 2 (Según la ACR).
RECOMENDACIONES:
- SE SUGIERE CORRELACIÓN CON ECOGRAFÍA MAMARIA Y CONTROL MAMOGRÁFICO ANUAL.